EDAD: 64 años
INDICACIÓN: Control
ANTECEDENTES FAMILIARES: No
TERAPIA HORMONAL: No
NÚMERO DE HIJOS: 3
MAMOGRAFÍA DIGITAL BILATERAL CRÁNEO-CAUDAL Y MEDIO LATERAL OBLÍCUAS
NO SE OBSERVAN ALTERACIONES CUTÁNEAS NI DEL MAMELÓN.
LAS MAMAS ESTÁN COMPUESTAS POR SECTORES DISPERSOS DE DENSIDAD FIBROGLANDULAR (MAMAS TIPO B).
EN LA UNIÓN DE CUADRANTES SUPERIORES, PLANO MEDIO DE LA MAMA IZQUIERDA, SE VISUALIZA UNA PEQUEÑA IMAGEN NODULAR OVALADA, ISODENSA Y DE MÁRGENES OSCURECIDOS, DE 5 MM DE DIÁMETRO MAYOR, SIN CAMBIOS EN RELACIÓN A ESTUDIO SIMILAR ANTERIOR DE FECHA 12-02-20.
NO SE OBSERVAN CALCIFICACIONES SOSPECHOSAS.
SE EVIDENCIAN CALCIFICACIONES VASCULARES INCIPIENTES, ANULARES Y PUNTIFORMES AISLADAS EN AMBAS MAMAS.
IMÁGENES NODULARES CON CARACTERES GANGLIONARES EN AMBAS REGIONES PECTOAXILARES.
CONCLUSIÓN:
- IMAGEN NODULAR EN MAMA IZQUIERDA, LA CUAL SEGÚN ECOGRAFÍA MAMARIA REALIZADA EN FECHA 10-12-18 CORRESPONDERÍA A QUISTE SIMPLE.
- CALCIFICACIONES CON CARACTERES BENIGNOS EN AMBAS MAMAS.
- BI-RADS 2 (Según la ACR).
RECOMENDACIONES:
- SE SUGIERE CORRELACIÓN CON ECOGRAFÍA MAMARIA ACTUALIZADA Y CONTROL MAMOGRÁFICO ANUAL.